Edad: 49 años
Indicación: Mastalgia - Control
Historia familiar: Prima(s)
Terapia hormonal: No
Última menstruación: hace 1 año
Número de hijos: 3

MAMOGRAFÍA DIGITALIZADA BILATERAL CRÁNEO-CAUDAL Y MEDIO LATERAL OBLÍCUAS
No se observan alteraciones cutáneas ni del pezón.
Las mamas se presentan heterogéneamente densas que podría ocultar algunos nódulos pequeños (ACR tipo c).
No se observan calcificaciones sospechosas.
Se visualizan calcificaciones puntiformes aisladas en ambas mamas.
En la región pectoaxilar izquierda impresiona estroma mamario, compatible con mama supernumeraria Tipo IV (clasificación de Kajava).
Imágenes nodulares con caracteres ganglionares en ambas regiones pectoaxilares.
Sin cambios significativos con respecto a mamografía anterior.
CONCLUSIÓN:
- Mamas con áreas densas.
- Calcificaciones con caracteres benignos en ambas mamas.
- Imagen sugerente de mama axilar izquierda.
Ecografía mamaria realizada en la fecha de hoy informa lipoma en mama derecha y quistes simples en mama izquierda. BI-RADS ® 2 (según la ACR).
RECOMENDACIONES:
- Se sugiere control anual.